EDAD: 67 años
INDICACIÓN: Control
ANTECEDENTES FAMILIARES: Hermana(s)
TRATAMIENTO HORMONAL: No
ÚLTIMA MENSTRUACIÓN: hace 19 años
NÚMERO DE HIJOS: 3

MAMOGRAFÍA DIGITAL BILATERAL CRÁNEO-CAUDAL Y MEDIO LATERAL OBLÍCUAS
NO SE OBSERVAN ALTERACIONES CUTÁNEAS NI DEL MAMELÓN.-
LAS MAMAS ESTÁN COMPUESTAS POR SECTORES DISPERSOS DE DENSIDAD FIBRGLANDULAR (MAMAS TIPO B).-
EN LA INCIDENCIA MLO, REGIÓN SUPERIOR, PLANO MEDIO DE LA MAMA DERECHA SE VISUALIZA UNA IMAGEN NODULAR OVALADA, ISODENSA, CIRCUNSCRIPTA, DE 5 MM DE DIÁMETRO MAYOR, CON CARACTERES DE GANGLIO LINFÁTICO INTRAMAMARIO.-
NO SE OBSERVAN CALCIFICACIONES SOSPECHOSAS.-
SE VISUALIZAN CALCIFICACIONES PUNTIFORMES AISLADAS EN AMBAS MAMAS.-
LAS REGIONES PECTOAXILARES ABARCADAS SE PRESENTAN LIBRES.-
CONCLUSIÓN:
- IMAGEN NODULAR CON CARÁCTER DE GLI EN MAMA DERECHA.-
- CALCIFICACIONES CON CARACTERES BENIGNOS EN AMBAS MAMAS.-
- BI-RADS 2 (Según la ACR).-
RECOMENDACIONES:
- SE SUGIERE CONTROL ANUAL.